Edad: 46 años
Motivo: Control
Historia familiar: Tía(s)
Tratamiento hormonal: No
FUM: el mes pasado
Hijos: 2

MAMOGRAFÍA DIGITALIZADA BILATERAL CRÁNEO-CAUDAL Y MEDIO LATERAL OBLÍCUAS
No se observan alteraciones cutáneas ni del pezón.
Las mamas están compuestas por sectores dispersos de densidad fibroglandular (ACR tipo b).
Se evidencian calcificaciones puntiformes aisladas en ambas mamas y una calcificación anular en la región retroareolar de la mama izquierda.
No se visualizan calcificaciones sospechosas de malignidad.
Imágenes nodulares con caracteres ganglionares, en ambas regiones pectoaxilares.
Sin cambios significativos con respecto a mamografía anterior.
CONCLUSIÓN Y VALORACIÓN:
- Calcificaciones con caracteres benignos en ambas mamas.
- BI-RADS ® 2 (según la ACR).
RECOMENDACIONES:
- Se sugiere control anual.